EDAD: 73 años
MOTIVO: Control
ANTECEDENTES FAMILIARES: Hermana(s)
TERAPIA HORMONAL: No
FUM: hace 25 años
HIJOS: 6
MAMOGRAFÍA DIGITAL BILATERAL CRÁNEO-CAUDAL Y MEDIO LATERAL OBLÍCUAS
NO SE OBSERVAN ALTERACIONES CUTÁNEAS NI DEL MAMELÓN.
LAS MAMAS ESTÁN COMPUESTAS POR SECTORES DISPERSOS DE DENSIDAD FIBROGLANDULAR (TIPO B).
NO SE OBSERVAN CALCIFICACIONES SOSPECHOSAS.
SE VISUALIZAN CALCIFICACIONES VASCULARES INCIPIENTES Y PUNTIFORMES AISLADAS EN AMBAS MAMAS.
IMÁGENES NODULARES CON CARACTERES GANGLIONARES EN AMBAS REGIONES PECTOAXILARES.
EN ESTUDIO ACTUAL NO DELIMITAMOS IMAGEN NODULAR EN MAMA DERECHA NI ÁREA DE ASIMETRÍA FOCAL EN MAMA IZQUIERDA, DESCRITAS EN MAMOGRAFÍA ANTERIOR REALIZADA EN FECHA 24-06-19.
CONCLUSIÓN:
- CALCIFICACIONES CON CARACTERES BENIGNOS EN AMBAS MAMAS.
- BI-RADS 2 (Según la ACR).
RECOMENDACIONES:
- SE SUGIERE CORRELACIÓN CON ECOGRAFÍA MAMARIA Y CONTROLES HABITUALES.